Edad: 56 años
Motivo del estudio: Control
Historia familiar: Madre
Terapia hormonal: No
FUM: hace 4 años
Número de hijos: 3
MAMOGRAFÍA DIGITAL BILATERAL CRÁNEO-CAUDAL Y MEDIO LATERAL OBLÍCUAS
NO SE OBSERVAN ALTERACIONES CUTÁNEAS NI DEL MAMELÓN.
LAS MAMAS SE PRESENTAN HETEROGÉNEAMENTE DENSAS QUE PODRÍA OCULTAR ALGUNOS NÓDULOS PEQUEÑOS (MAMAS TIPO C).
EN EL CSE, PLANO POSTERIOR DE LA MAMA DERECHA, SE VISUALIZAN DOS PEQUEÑAS IMÁGENES NODULARES OVALADAS, ISODENSAS, CIRCUNSCRITAS, DE 3 Y 4 MM DE DIÁMETRO MAYOR. EN LA MAMA IZQUIERDA, TAMBIÉN SE OBSERVAN AL MENOS OTRAS DOS IMÁGENES NODULARES DE SIMILARES CARACTERÍSTICAS, UNA EN LA UNIÓN DE CUADRANTES EXTERNOS, PLANO MEDIO, DE 4 MM Y LA OTRA EN EL CSE, PLANO POSTERIOR, DE 5 MM DE DIÁMETRO MAYOR, TODAS CON CARACTERES DE GANGLIOS LINFÁTICOS INTRAMAMARIOS.
NO SE OBSERVAN CALCIFICACIONES SOSPECHOSAS.
SE EVIDENCIAN CALCIFICACIONES PUNTIFORMES AISLADAS EN AMBAS MAMAS.
IMÁGENES NODULARES CON CARACTERES GANGLIONARES EN AMBAS REGIONES PECTOAXILARES.
CONCLUSIÓN:
- MAMAS CON ÁREAS DENSAS.
- IMÁGENES NODULARES CON CARACTERES DE GLI EN AMBAS MAMAS.
- CALCIFICACIONES CON CARACTERES BENIGNOS EN AMBAS MAMAS.
- BI-RADS 2 (Según la ACR).
RECOMENDACIONES:
- SE SUGIERE CORRELACIÓN CON ECOGRAFÍA MAMARIA DEBIDO AL PATRÓN MAMOGRÁFICO.